Edad: 58 años
Motivo: Control
Historia familiar: Tía(s)
Terapia hormonal: No
Última menstruación: hace 8 años
Número de hijos: 0
MAMOGRAFÍA DIGITALIZADA BILATERAL CRÁNEO-CAUDAL Y MEDIO LATERAL OBLÍCUAS
No se observan alteraciones cutáneas. Impresiona pezón umbilicado bilateral, más acentuado del lado izquierdo.
Las mamas se presentan heterogéneamente densas que podrían ocultar algunos nódulos pequeños (ACR tipo c).
No se visualizan calcificaciones sospechosas de malignidad.
Se evidencian calcificaciones vasculares incipientes en ambas mamas.
Imágenes nodulares con caracteres ganglionares en ambas regiones pectoaxilares.
Regiones pectoaxilares ligeramente prominentes, a expensas de tejido adiposo.
Sin cambios significativos con respecto a mamografía anterior.
Última ecografía mamaria con la que contamos informa mamas ecográficamente normales.
CONCLUSIÓN Y VALORACIÓN:
- Mamas con áreas densas.
- Calcificaciones con caracteres benignos en ambas mamas.
- BI-RADS ® 2 (según la ACR).
RECOMENDACIONES:
- Se sugiere correlación con ecografía mamaria actualizada debido al patrón mamográfico y control mamográfico anual.